Edad: 47 años
Motivo: Control
Antecedentes familiares: Tía(s)
Terapia hormonal: No
FUM: este mes
Número de hijos: 2
MAMOGRAFÍA DIGITAL BILATERAL CRÁNEO-CAUDAL Y MEDIO LATERAL OBLÍCUAS
NO SE OBSERVAN ALTERACIONES CUTÁNEAS NI DEL MAMELÓN.
LAS MAMAS SE PRESENTAN HETEROGÉNEAMENTE DENSAS QUE PODRÍA OCULTAR ALGUNOS NÓDULOS PEQUEÑOS (MAMAS TIPO C).
NO SE OBSERVAN CALCIFICACIONES SOSPECHOSAS.
IMÁGENES NODULARES CON CARACTERES GANGLIONARES EN AMBAS REGIONES PECTOAXILARES.
SIN CAMBIOS SIGNIFICATIVOS CON RESPECTO A MAMOGRAFÍAS ANTERIORES REALIZADAS EN EL 2019 Y 2020 EN ESTE MISMO SERVICIO.
ECOGRAFÍA MAMARIA DE FECHA 16-04-19 INFORMA ESTUDIO DENTRO DE LOS PARÁMETROS NORMALES.
CONCLUSIÓN:
- MAMAS CON ÁREAS DENSAS.
- BI-RADS 1 (Según la ACR).
RECOMENDACIONES:
- SE SUGIERE CORRELACIÓN CON ECOGRAFÍA MAMARIA ACTUALIZADA DEBIDO AL PATRÓN MAMOGRÁFICO Y CONTROLES SEGÚN CRITERIO DEL MÉDICO TRATANTE.